Edad: 50 años
Motivo: Control
Antecedentes familiares: No
Terapia hormonal: No
FUM: hace 3 años
Hijos: 2
MAMOGRAFÍA DIGITALIZADA BILATERAL CRÁNEO-CAUDAL Y MEDIO LATERAL OBLÍCUAS
No se observan alteraciones cutáneas ni del pezón.
Las mamas están compuestas por sectores dispersos de densidad fibroglandular (ACR tipo b).
No se visualizan calcificaciones sospechosas.
Se evidencian calcificaciones puntiformes aisladas en ambas mamas.
Imágenes nodulares con caracteres ganglionares en ambas regiones pectoaxilares, algunos parcialmente visualizados.
Sin cambios significativos con respecto a mamografía anterior.
CONCLUSIÓN:
- Calcificaciones con caracteres benignos en ambas mamas.
- BI-RADS ® 2 (según la ACR).
RECOMENDACIONES:
- Se sugiere control anual.